EDAD: 48 años
INDICACIÓN: Control
HISTORIA FAMILIAR: No
TERAPIA HORMONAL: T4
ÚLTIMA MENSTRUACIÓN: hace 15 años
HIJOS: 2

MAMOGRAFÍA DIGITALIZADA BILATERAL CRÁNEO-CAUDAL Y MEDIO LATERAL OBLÍCUAS
No se observan alteraciones cutáneas ni del pezón.
Las mamas están compuestas por tejido adiposo casi en su totalidad (ACR tipo a).
Se evidencian calcificaciones anulares aisladas en ambas mamas.
No se visualizan calcificaciones sospechosas de malignidad.
Imágenes nodulares con caracteres ganglionares en ambas regiones pectoaxilares.
Sin cambios significativos con respecto a mamografía anterior.
Ecografía mamaria previa informa mamas ecográficamente normales.
CONCLUSIÓN:
- Calcificaciones con caracteres benignos en ambas mamas.
- BI-RADS ® 2 (según la ACR).
RECOMENDACIONES:
- Se sugiere control mamográfico anual.